Edad: 56 años
Indicación: Primer control mamográfico
Antecedentes familiares: No
Terapia hormonal: No
Última menstruación: hace 10 años
Hijos: 3

MAMOGRAFÍA DIGITAL BILATERAL CRÁNEO-CAUDAL Y MEDIO LATERAL OBLÍCUAS
NO SE OBSERVAN ALTERACIONES CUTÁNEAS NI DEL MAMELÓN.
LAS MAMAS ESTÁN COMPUESTAS POR SECTORES DISPERSOS DE DENSIDAD FIBROGLANDULAR (MAMAS TIPO B).
NO SE OBSERVAN CALCIFICACIONES SOSPECHOSAS.
SE VISUALIZAN CALCIFICACIONES VASCULARES INCIPIENTES Y PUNTIFORMES AISLADAS EN AMBAS MAMAS.
IMÁGENES NODULARES CON CARACTERES GANGLIONARES EN AMBAS REGIONES PECTOAXILARES.
CONCLUSIÓN:
- CALCIFICACIONES CON CARACTERES BENIGNOS EN AMBAS MAMAS.
- BI-RADS 2 (Según la ACR).
RECOMENDACIONES:
- SE SUGIERE CORRELACIÓN CON ECOGRAFÍA MAMARIA Y CONTROL ANUAL.